Edad: 65 años
Indicación: Control
Historia familiar: No
Tratamiento hormonal: No
Última menstruación: hace 25 años
Número de hijos: 2
MAMOGRAFÍA DIGITALIZADA BILATERAL CRÁNEO-CAUDAL Y MEDIO LATERAL OBLÍCUAS
No se observan alteraciones cutáneas ni del pezón.
Las mamas están compuestas por tejido adiposo casi en su totalidad, observándose restos de tejido glandular en ambas regiones retroareolares (ACR tipo a).
Se evidencian calcificaciones vasculares incipientes y puntiformes aisladas en ambas mamas, lineales gruesas en la mama derecha y una anular en la mama izquierda.
No se visualizan calcificaciones sospechosas de malignidad.
Las regiones pectoaxilares abarcadas se presentan libres.
Sin cambios significativos con respecto a mamografía anterior.
IMPRESIÓN DIAGNÓSTICA Y VALORACIÓN:
- Calcificaciones con caracteres benignos en ambas mamas.
- BI-RADS ® 2 (según la ACR).
RECOMENDACIONES:
- Se sugiere control mamográfico anual.